Edad: 60 años
Indicación: Mastectomía derecha - Control
Antecedentes familiares: Madre
Terapia hormonal: No
FUM: hace 7 años
Hijos: 5

MAMOGRAFÍA DIGITAL IZQUIERDA CRÁNEO-CAUDAL, MEDIO LATERAL OBLÍCUA Y LATERAL ESTRICTA
No se observan alteraciones cutáneas ni del pezón.
La mama se presenta heterogéneamente densa, lo que podría ocultar algunos nódulos pequeños (mama tipo c).
No se observan calcificaciones sospechosas.
Se visualizan calcificaciones puntiformes aisladas.
Imágenes nodulares con caracteres ganglionares, en la región pectoaxilar.
Sin cambios significativos con respecto a mamografía anterior.
CONCLUSIÓN:
- Mama con áreas densas.
- Calcificaciones con caracteres benignos.
- Bi-rads 2 (según la ACR).
RECOMENDACIONES:
- Se sugiere ecografía mamaria debido al patrón mamográfico y control mamográfico anual.